Edad: 81 años
Motivo del estudio: Control
Antecedentes familiares: No
Terapia hormonal: T4
Última menstruación: hace 31 años
Número de hijos: 8

MAMOGRAFÍA DIGITALIZADA BILATERAL CRÁNEO-CAUDAL Y MEDIO LATERAL OBLÍCUAS
No se observan alteraciones cutáneas ni del pezón.
Las mamas están compuestas por tejido adiposo casi en su totalidad (mamas tipo a).
En el CSE, plano posterior de la mama derecha, se visualiza una pequeña imagen nodular ovalada, isodensa, circunscripta, de 4 mm de diámetro mayor, con caracteres de ganglio linfático intramamario.
No se observan calcificaciones sospechosas.
Se evidencian calcificaciones vasculares y anulares aisladas en ambas mamas.
Imágenes nodulares con caracteres ganglionares, en ambas regiones pectoaxilares.
CONCLUSIÓN:
- Imagen nodular con carácter de GLI en mama derecha.
- Calcificaciones con caracteres benignos en ambas mamas.
- Bi-rads 2 (según la ACR).
RECOMENDACIONES:
- Se sugiere control mamográfico anual.